Edad: 43 años
Motivo del estudio: Primer control mamográfico
Historia familiar: No
Tratamiento hormonal: No
Última menstruación: el mes pasado
Número de hijos: 3
MAMOGRAFÍA DIGITAL BILATERAL CRÁNEO-CAUDAL Y MEDIO LATERAL OBLÍCUAS
NO SE OBSERVAN ALTERACIONES CUTÁNEAS NI DEL MAMELÓN.
LAS MAMAS SE PRESENTAN HETEROGÉNEAMENTE DENSAS QUE PODRÍA OCULTAR ALGUNOS NÓDULOS PEQUEÑOS (MAMAS TIPO C).
EN LA INCIDENCIA MLO, REGIÓN SUPERIOR, PLANO POSTERIOR DE LA MAMA IZQUIERDA, SE VISUALIZA UNA IMAGEN NODULAR OVALADA, ISODENSA, CIRCUNSCRIPTA, DE 5 MM DE DIÁMETRO MAYOR, CON CARACTERES DE GANGLIO LINFÁTICO INTRAMAMARIO.
NO SE OBSERVAN CALCIFICACIONES SOSPECHOSAS.
SE EVIDENCIAN CALCIFICACIONES PUNTIFORMES AISLADAS EN AMBAS MAMAS.
IMÁGENES NODULARES CON CARACTERES GANGLIONARES EN LA REGIÓN PECTOAXILAR DERECHA.
CONCLUSIÓN:
- MAMAS CON ÁREAS DENSAS.
- IMAGEN NODULAR CON CARÁCTER DE GLI EN LA MAMA IZQUIERDA.
- CALCIFICACIONES CON CARACTERES BENIGNOS EN AMBAS MAMAS.
- BI-RADS 2 (Según la ACR).
RECOMENDACIONES:
- SE SUGIERE CORRELACIÓN CON ECOGRAFÍA MAMARIA DEBIDO AL PATRÓN MAMOGRÁFICO.